Edad: 36 años
Motivo del estudio: Mamas con prótesis - Control
Antecedentes familiares: No
Terapia hormonal: No
FUM: el mes pasado
Número de hijos: 0

MAMOGRAFÍA DIGITALIZADA BILATERAL CRÁNEO-CAUDAL Y MEDIO LATERAL OBLÍCUAS Y TÉCNICA DE EKLUND
Mamas con prótesis de ubicación retroglandular.
Las mamas se presentan densas, lo que disminuye la sensibilidad mamográfica (tipo d).
Los implantes se presentan íntegros, sin deformaciones ni desplazamientos.
No se observan calcificaciones sospechosas.
Imágenes nodulares con caracteres ganglionares en ambas regiones pectoaxilares.
CONCLUSIÓN:
-   Mamas con prótesis.
-   Mamas densas.
-   BI-RADS ® 2 (según la ACR).
RECOMENDACIONES:
- Se sugiere correlación con ecografía mamaria y controles según criterio del médico tratante.